Edad: 75 años
Motivo: Control
Historia familiar: No
Terapia hormonal: No
FUM: hace 27 años
Hijos: 6

MAMOGRAFÍA DIGITALIZADA BILATERAL CRÁNEO-CAUDAL Y MEDIO LATERAL OBLÍCUAS
No se observan alteraciones cutáneas ni del pezón.
Las mamas están compuestas por sectores dispersos de densidad fibroglandular (ACR tipo b).
En el CSE, plano medio de la mama derecha, se visualiza una imagen nodular ovalada, hiperdensa, circunscrita, de 15 mm de diámetro mayor, adyacente a la misma, se observa otra imagen nodular más pequeña y de similares características, de 6 mm de diámetro mayor.
Se evidencian calcificaciones vasculares incipientes, lineales gruesas y redondeadas aisladas en ambas mamas.
No se visualizan calcificaciones sospechosas de malignidad.
Imágenes nodulares con caracteres ganglionares, en ambas regiones pectoaxilares.
No se cuenta con estudios previos para informe comparativo.
CONCLUSIÓN:
- Imágenes nodulares de naturaleza a determinar en la mama derecha.
- Calcificaciones con caracteres benignos en ambas mamas.
- BI-RADS ® 0 (según la ACR). Requerirá de estudio complementario.
RECOMENDACIONES:
- Se sugiere ecografía mamaria para posterior recategorización.